Edad: 37 años
Motivo del estudio: Traumatismo mamario
Historia familiar: Madre
Tratamiento hormonal: No
Número de hijos: 2

MAMOGRAFÍA DIGITALIZADA BILATERAL CRÁNEO-CAUDAL Y MEDIO LATERAL OBLÍCUAS
No se observan alteraciones cutáneas ni del pezón.
Las mamas están compuestas por sectores dispersos de densidad fibroglandular (ACR tipo b).
En el CSE, plano posterior de la mama derecha, se visualiza una pequeña imagen nodular redondeada, isodensa, circunscrita, de 4 mm de diámetro mayor, con caracteres de ganglio linfático intramamario.
No se evidencian calcificaciones sospechosas de malignidad.
Imágenes nodulares con caracteres ganglionares en ambas regiones pectoaxilares.
CONCLUSIÓN:
- Imagen nodular con carácter de GLI en la mama derecha.
Ecografía mamaria previa informa, imagen de colección líquida en el espesor de TCS de la mama izquierda, sugestiva de hematoma/laceración del tejido adiposo, dentro del contexto de un traumatismo, no evidenciado por estudio mamográfico practicado.
- BI-RADS ® 2 (según la ACR).
RECOMENDACIONES:
- Se sugiere control ecográfico/mamográfico según criterio del médico tratante.